Edad: 44 años
Motivo del estudio: Mamas con prótesis
Historia familiar: No
Terapia hormonal: T4
Última menstruación: el mes pasado
Hijos: 2

MAMOGRAFÍA DIGITAL BILATERAL CRÁNEO-CAUDAL Y MEDIO LATERAL OBLÍCUAS
Mamas con prótesis de ubicación retroglandular.
Las mamas están compuestas por sectores dispersos de densidad fibroglandular (mamas tipo b).
Los implantes se presentan íntegros, sin deformaciones ni desplazamientos
No se evidencian calcificaciones sospechosas.
Se visualizan calcificaciones puntiformes aisladas en ambas mamas.
Imágenes nodulares con caracteres ganglionares en ambas regiones pectoaxilares.
CONCLUSIÓN:
-   MAMAS CON PROTESIS.
-   CALCIFICACIONES CON CARACTERES BENIGNOS EN AMBAS MAMAS.
-  BI-RADS 2 (Según la ACR).
RECOMENDACIONES:
- SUERIMOS CORRELACIÓN CON ECOGRAFÍA MAMARIA Y CONTROL MAMOGRÁFICO ANUAL.